EDAD: 41 años
MOTIVO DEL ESTUDIO: Control
HISTORIA FAMILIAR: No
TRATAMIENTO HORMONAL: No
FUM: hace 13 años
NÚMERO DE HIJOS: 0

MAMOGRAFÍA DIGITALIZADA BILATERAL CRÁNEO-CAUDAL Y MEDIO LATERAL OBLÍCUAS
No se observan alteraciones cutáneas ni del pezón.
Las mamas se presentan heterogéneamente densas en ambas regiones retroareolares, que podría ocultar algunos nódulos pequeños, el resto de las dos mamas se compone de sectores dispersos de densidad fibroglandular (mamas tipo c).
No se observan calcificaciones sospechosas.
Imágenes nodulares con caracteres ganglionares en ambas regiones pectoaxilares.
CONCLUSIÓN:
- Mamas con áreas densas.
- Bi-rads 1 (según la ACR).
RECOMENDACIONES:
- Se sugiere correlación con ecografía mamaria debido al patrón mamográfico.